Edad: 45 años
Motivo del estudio: Primer control mamográfico
Historia familiar: No
Tratamiento hormonal: No
FUM: hace 3 años
Hijos: 3

MAMOGRAFÍA DIGITALIZADA BILATERAL CRÁNEO-CAUDAL Y MEDIO LATERAL OBLÍCUAS
NO SE OBSERVAN ALTERACIONES CUTÁNEAS NI DEL PEZÓN.
LAS MAMAS ESTÁN COMPUESTAS POR SECTORES DISPERSOS DE DENSIDAD FIBROGLANDULAR (MAMAS TIPO B).
EN EL CSE, PLANO POSTERIOR DE LA MAMA IZQUIERDA, SE VISUALIZA UNA IMAGEN NODULAR OVALADA, ISODENSA, CIRCUNSCRITA, DE 12 MM DE DIÁMETRO MAYOR, CON CARCTERES DE GANGLIO LINFÁTICO INTRAMAMARIO.
NO SE OBSERVAN CALCIFICACIONES SOSPECHOSAS.
SE EVIDENCIAN CALCIFICACIONES VASCULARES EN AMBAS MAMAS Y UNA ANULAR EN LA MAMA IZQUIERDA.
IMÁGENES NODULARES CON CARACTERES GANGLIONARES EN AMBAS REGIONES PECTOAXILARES.
CONCLUSIÓN:
- IMAGEN NODULAR CON CARÁCTER DE GLI EN LA MAMA IZQUIERDA.
- CALCIFICACIONES CON CARACTERES BENIGNOS EN AMBAS MAMAS.
- BI-RADS 2 (Según la ACR).
RECOMENDACIONES:
- SE SUGIERE CONTROL MAMOGRÁFICO ANUAL.